Edad: 39 años
Motivo: Control
Antecedentes familiares: Hermana(s)
Terapia hormonal: No
Última menstruación: este mes
Número de hijos: 2

MAMOGRAFÍA DIGITALIZADA BILATERAL CRÁNEO-CAUDAL Y MEDIO LATERAL OBLÍCUAS
No se observan alteraciones cutáneas ni del pezón.
Las mamas se presentan heterogéneamente densas que podría ocultar algunos nódulos pequeños (ACR tipo c).
En incidencia MLO, región superior, plano posterior de ambas mamas, se visualizan al menos tres imágenes nodulares cada lado, ovaladas, isodensa, circunscritas, que miden entre 4 y 6 mm de diámetro mayor, con caracteres de ganglios linfáticos intramamarios.
En la incidencia MLO, región superior, plano posterior de la mama izquierda, impresiona una imagen nodular ovalada, de contenido adiposo, circunscrita y de fina pared radiopaca, de 30 mm de diámetro (¿lipoma?).
No se visualizan calcificaciones sospechosas de malignidad.
Se evidencian calcificaciones puntiformes aisladas en ambas mamas.
Imágenes nodulares con caracteres ganglionares, en ambas regiones pectoaxilares.
No se cuenta con estudios previos para informe comparativo.
CONCLUSIÓN Y VALORACIÓN:
- Mamas con áreas densas.
- Imagen nodular de naturaleza a determinar en la mama izquierda.
- Imágenes nodulares con caracteres de GLI en ambas mamas.
- Calcificaciones con caracteres benignos en ambas mamas.
- BI-RADS ® 0 (según la ACR).
RECOMENDACIONES:
- Se sugiere ecografía mamaria para posterior recategorización.